Edad: 42 años
Motivo del estudio: Control
Historia familiar: No
Tratamiento hormonal: No
FUM: este mes
MAMOGRAFÍA DIGITAL BILATERAL CRÁNEO-CAUDAL Y MEDIO LATERAL OBLÍCUAS
NO SE OBSERVAN ALTERACIONES CUTÁNEAS NI DEL MAMELÓN.
LAS MAMAS SE PRESENTAN HETEROGÉNEAMENTE DENSAS QUE PODRÍA OCULTAR ALGUNOS NÓDULOS PEQUEÑOS (MAMAS TIPO C).
EN EL CSE, PLANO MEDIO DE LA MAMA DERECHA, SE VISUALIZA UNA IMAGEN NODULAR OVALADA, ISODENSA, CIRCUNSCRITA, DE 9 MM DE DIÁMETRO MAYOR.
NO SE OBSERVAN CALCIFICACIONES SOSPECHOSAS.
SE EVIDENCIAN CALCIFICACIONES REDONDEADAS AISLADAS Y UNA GROSERA EN LA MAMA DERECHA.
IMÁGENES NODULARES CON CARACTERES GANGLIONARES EN AMBAS REGIONES PECTOAXILARES.
CONCLUSIÓN:
- MAMAS CON ÁREAS DENSAS.
- IMAGEN NODULAR DE NATURALEZA A DETERMINAR EN MAMA DERECHA.
- CALCIFICACIONES CON CARACTERES BENIGNOS EN MAMA DERECHA.
- BI-RADS 0 (Según la ACR). Requerirá de estudio complementario.
RECOMENDACIONES:
- SE SUGIERE ECOGRAFÍA MAMARIA PARA POSTERIOR RECATEGORIZACIÓN.